Edad: 51 años
Motivo del estudio: Mastalgia bilateral - Primer control mamográfico
Historia familiar: No
Terapia hormonal: T4
FUM: hace 3 años
Número de hijos: 3

MAMOGRAFÍA DIGITAL BILATERAL CRÁNEO-CAUDAL Y MEDIO LATERAL OBLÍCUAS
NO SE OBSERVAN ALTERACIONES CUTÁNEAS NI DEL MAMELÓN.
LAS MAMAS ESTÁN COMPUESTAS POR SECTORES DISPERSOS DE DENSIDAD FIBROGLANDULAR (MAMAS TIPO B).
EN EL CSE, PLANO MEDIO DE AMBAS MAMAS, SE VISUALIZAN DOS IMÁGENES NODULARES OVALADAS, ISODENSAS, CIRCUNSCRITAS, LAS DEL LADO DERECHO MIDE 10 MM Y LA DEL IZQUIERDO 6 MM DE DIÁMETRO MAYOR.
NO SE OBSERVAN CALCIFICACIONES SOSPECHOSAS.
IMÁGENES NODULARES CON CARACTERES GANGLIONARES EN AMBAS REGIONES PECTOAXILARES.
AMBAS REGIONES PECTOAXILARES LIGERAMENTE PROMINENTES, A EXPENSAS DE TEJIDO ASIPOSO.
CONCLUSIÓN:
- IMÁGENES NODULARES DE NATURALEZA A DETERMINAR EN AMBAS MAMAS.
- BI-RADS 0 (Según la ACR). Requerirá de estudio complementario.
RECOMENDACIONES:
- SE SUGIERE ECOGRAFÍA MAMARIA PARA POSTERIOR RECATEGORIZACIÓN.